Edad: 50 años
Motivo del estudio: Reducción mamaria bilateral
Historia familiar: Tía(s)
Tratamiento hormonal: No
Última menstruación: el mes pasado
Hijos: 1
MAMOGRAFÍA DIGITALIZADA BILATERAL CRÁNEO-CAUDAL Y MEDIO LATERAL OBLÍCUAS
Las mamas están compuestas por sectores dispersos de densidad fibroglandular (ACR tipo b).
En ambas mamas impresionan retracciones cutáneas y algunas áreas de distorsión de la arquitectura parenquimatosa, a correlacionar con antecedente quirúrgico de la paciente.
No se visualizan calcificaciones sospechosas de malignidad.
Se evidencian calcificaciones puntiformes aisladas en ambas mamas.
Imágenes nodulares con caracteres ganglionares, en ambas regiones pectoaxilares.
CONCLUSIÓN Y VALORACIÓN:
- Áreas de distorsión parenquimatosa en ambas mamas, en probable relación a cambios posquirúrgicos.
- Calcificaciones con caracteres benignos en ambas mamas.
- BI-RADS ® 2 (según la ACR).
RECOMENDACIONES:
- Se sugiere correlación con ecografía mamaria y control mamográfico anual.